Edad: 51 años
Motivo del estudio: Primer control mamográfico
Antecedentes familiares: No
Terapia hormonal: No
FUM: hace 1 año
Hijos: 4

MAMOGRAFÍA DIGITAL BILATERAL CRÁNEO-CAUDAL Y MEDIO LATERAL OBLÍCUAS
NO SE OBSERVAN ALTERACIONES CUTÁNEAS NI DEL MAMELÓN.-
LAS MAMAS SE PRESENTAN HETEROGÉNEAMENTE DENSAS QUE PODRÍA OCULTAR ALGUNOS NÓDULOS PEQUEÑOS (MAMAS TIPO C).-
EN EL CII, PLANO MEDIO DE LA MAMA DERECHA, SE VISUALIZA UN ÁREA DE ASIMETRÍA FOCAL, DE ASPECTO NODULAR, DE 11 MM DE DIÁMETRO, SUGERENTE DE ESTUDIO COMPLEMENTARIO.-
NO SE OBSERVAN  CALCIFICACIONES SOSPECHOSAS.-
IMÁGENES NODULARES CON CARACTERES GANGLIONARES EN AMBAS REGIONES PECTOAXILARES.-
CONCLUSIÓN:
- MAMAS CON ÁREAS DENSAS.-
- ÁREA DE DENSIDAD FOCAL ASIMÉTRICA DE ASPECTO NODULAR EN MAMA DERECHA.-
- BI-RADS 0 (Según la ACR). Requerirá de estudio complementario.-
RECOMENDACIONES:
- SE SUGIERE ECOGRAFÍA MAMARIA PARA POSTERIOR RECATEGORIZACIÓN.-